EDAD: 50 años
INDICACIÓN: Primer control mamográfico
HISTORIA FAMILIAR: Tía(s)
TRATAMIENTO HORMONAL: T4
FUM: hace 10 años
NÚMERO DE HIJOS: 3
MAMOGRAFÍA DIGITALIZADA BILATERAL CRÁNEO-CAUDAL Y MEDIO LATERAL OBLÍCUAS
NO SE OBSERVAN ALTERACIONES CUTÁNEAS NI DEL PEZÓN.
LAS MAMAS ESTÁN COMPUESTAS POR TEJIDO ADIPOSO CASI EN SU TOTALIDAD (TIPO A).
EN EL CSE, PLANO POSTERIOR DE LA MAMA IZQUIERDA, SE VISUALIZA UNA IMAGEN NODULAR OVALADA, ISODENSA, CIRCUNSCRIPTA, DE 5 MM DE DIÁMETRO MAYOR, CON CARACTERES DE GANGLIO LINFÁTICO INTRAMAMARIO.
NO SE OBSERVAN CALCIFICACIONES SOSPECHOSAS.
IMÁGENES NODULARES CON CARACTERES GANGLIONARES DE ASPECTO HABITUAL, EN AMBAS REGIONES PECTOAXILARES.
AMBAS REGIONES PECTOAXILARES PROMINENTES, A EXPENSAS DE TEJIDO ADIPOSO.
CONCLUSIÓN:
- IMAGEN NODULAR CON CARÁCTER DE GLI EN MAMA IZQUIERDA.
- BI-RADS 2 (Según la ACR).
RECOMENDACIONES:
- SE SUGIERE CONTROL MAMOGRÁFICO ANUAL.